EDAD: 62 años
INDICACIÓN: Control
HISTORIA FAMILIAR: No
TERAPIA HORMONAL: No
ÚLTIMA MENSTRUACIÓN: hace 22 años
HIJOS: 5

MAMOGRAFÍA DIGITALIZADA BILATERAL CRÁNEO-CAUDAL Y MEDIO LATERAL OBLÍCUAS
No se observan alteraciones cutáneas ni del pezón.
Las mamas están compuestas por sectores dispersos de densidad fibroglandular, observándose mayor confluencia estromal en ambas regiones retroareolares (tipo b).
En la región retroareolar de la mama derecha, se visualiza una calcificación grosera, en “palomita de maíz”, asociada a una imagen nodular, compatible con fibroadenoma involutivo calcificado, y ya delimitada en mamografía anterior.
En la región retroareolar izquierda, impresiona un área de asimetría focal, la cual requerirá de evaluación complementaria.
No se observan calcificaciones sospechosas.
Se evidencian calcificaciones con caracteres de benignidad en ambas mamas.
Imágenes nodulares con caracteres ganglionares en ambas regiones pectoaxilares.
CONCLUSIÓN:
- Imagen compatible con fibroadenoma calcificado en mama derecha.
- Área de asimetría focal en mama izquierda.
- Calcificaciones con caracteres benignos en ambas mamas.
- Bi-rads 0 (según la ACR). Requerirá de estudio complementario.
RECOMENDACIONES:
- Se sugiere ecografía mamaria para posterior recategorización.